Edad: 42 años
Motivo: Control
Historia familiar: No
Tratamiento hormonal: No
Última menstruación: el mes pasado
Número de hijos: 0
MAMOGRAFÍA DIGITAL BILATERAL CRÁNEO-CAUDAL Y MEDIO LATERAL OBLÍCUAS
NO SE OBSERVAN ALTERACIONES CUTÁNEAS NI DEL MAMELÓN.
LAS MAMAS SE PRESENTAN HETEROGÉNEAMENTE DENSAS QUE PODRÍA OCULTAR ALGUNOS NÓDULOS PEQUEÑOS (MAMAS TIPO C).
EN AMBAS MAMAS IMPRESIONAN ALGUNAS OPACIDADES NODULARES OVALADAS, ISODENSAS Y DE MÁRGENES OSCURECIDOS, QUE MIDEN ENTRE 3 Y 7 MM DE DIÁMETRO MAYOR.
NO SE OBSERVAN CALCIFICACIONES SOSPECHOSAS.
LAS REGIONES PECTOAXILARES ABARCADAS SE PRESENTAN LIBRES.
SIN CAMBIOS SIGNIFICATIVOS CON RESPECTO A MAMOGRAFÍA ANTERIOR REALIZADA EL 04-09-19 EN ESTE MISMO SERVICIO.
CONCLUSIÓN:
- MAMAS CON ÁREAS DENSAS.
- OPACIDADES NODULARES DE NATURALEZA A DETERMINAR EM AMBAS MAMAS.
- BI-RADS 0 (Según la ACR). Requerirá de estudio complementario.
RECOMENDACIONES:
- SE SUGIERE CORRELACIÓN CON ECOGRAFÍA MAMARIA DEBIDO AL PATRÓN MAMOGRÁFICO.